EDAD: 52 años
MOTIVO: Primer control mamográfico
HISTORIA FAMILIAR: No
TERAPIA HORMONAL: No
FUM: hace más de 1 año
HIJOS: 3
MAMOGRAFÍA DIGITALIZADA BILATERAL CRÁNEO-CAUDAL Y MEDIO LATERAL OBLÍCUAS
No se observan alteraciones cutáneas ni del pezón.
Las mamas están compuestas por sectores dispersos de densidad fibroglandular (mamas tipo b).
No se observan calcificaciones sospechosas.
Se visualizan calcificaciones vasculares incipientes en ambas mamas y algunas calcificaciones ductales en la mama izquierda.
Imágenes nodulares con caracteres ganglionares en ambas regiones pectoaxilares.
CONCLUSIÓN:
- Calcificaciones con caracteres benignos en ambas mamas.
- BI-RADS ® 2 (según la ACR).
RECOMENDACIONES:
- Se sugiere control anual.